Edad: 49 años
Motivo: Primer control mamográfico
Historia familiar: No
Terapia hormonal: ACO
Última menstruación: este mes
Número de hijos: 2

MAMOGRAFÍA DIGITALIZADA BILATERAL CRÁNEO-CAUDAL Y MEDIO LATERAL OBLÍCUAS
No se observan alteraciones cutáneas ni del pezón.
Las mamas están compuestas por sectores dispersos de densidad fibroglandular (mamas tipo b).
No se observan calcificaciones sospechosas.
Las regiones pectoaxilares abarcadas se presentan libres.
Ecografía mamaria realizada en la fecha de hoy informa mamas ecográficamente normales.
CONCLUSIÓN:
- Mamografía dentro de los parámetros normales para la edad de la paciente.
- Bi-rads 1 (según la ACR).
RECOMENDACIONES:
- Se sugiere control anual.